Edad: 67 años
Motivo: Control
Antecedentes familiares: No
Tratamiento hormonal: No
Última menstruación: hace 20 años
Hijos: 0
MAMOGRAFÍA DIGITAL BILATERAL CRÁNEO-CAUDAL Y MEDIO LATERAL OBLÍCUAS
No se observan alteraciones cutáneas ni del pezón.
Las mamas se presentan heterogéneamente densas que podrían ocultar algunos nódulos pequeños (mamas tipo c).
En ambas mamas impresionan algunas imágenes nodulares ovaladas, isodensas y de márgenes oscurecidos, que miden entre 5 y 10 mm de diámetro mayor.
No se observan calcificaciones sospechosas.
se evidencian calcificaciones vasculares incipientes y redondeadas aisladas en ambas mamas.
En la región pectoaxilar derecha se visualiza estroma mamario escaso, compatible con mama supernumeraria Tipo IV (clasificación de Kajava).
Las regiones pectoaxilares abarcadas se presentan libres.
Sin cambios significativos con respecto a mamografías anteriores.
CONCLUSIÓN:
- Mamas con áreas densas.
- Imágenes nodulares de naturaleza a determinar en ambas mamas.
- Calcificaciones con caracteres benignos en ambas mamas.
- Imagen sugerente de mama axilar derecha.
Última ecografía mamaria con que contamos informa formaciones quísticas simples en mama derecha. Bi-rads 2 (Según la ACR).
RECOMENDACIONES:
- Se sugiere correlación con ecografía mamaria actualizada y control anual.